Edad: 65 años
Indicación: Control
Historia familiar: No
Tratamiento hormonal: No
Última menstruación: hace 15 años
Hijos: 5

MAMOGRAFÍA DIGITALIZADA BILATERAL CRÁNEO-CAUDAL Y MEDIO LATERAL OBLÍCUAS
NO SE OBSERVAN ALTERACIONES CUTÁNEAS. IMPRESIONA PEZÓN UMBILICADO BILATERAL.
LAS MAMAS ESTÁN COMPUESTAS POR SECTORES DISPERSOS DE DENSIDAD FIBROGLANDULAR (MAMAS TIPO B).
NO SE OBSERVAN CALCIFICACIONES SOSPECHOSAS.
SE VISUALIZAN CALCIFICACIONES DUCTALES Y VASCULARES INCIPIENTES EN AMBAS MAMAS Y UNA ANULAR EN LA MAMA DERECHA.
IMÁGENES NODULARES CON CARACTERES GANGLIONARES EN AMBAS REGIONES PECTOAXILARES.
CONCLUSIÓN:
- CALCIFICACIONES CON CARACTERES BENIGNOS EN AMBAS MAMAS.
- BI-RADS 2 (Según la ACR).
RECOMENDACIONES:
- SE SUGIERE CONTROL MAMOGRÁFICO ANUAL.